Edad: 55 años
Motivo: Control
Historia familiar: Tía(s)
Terapia hormonal: No
FUM: hace 15 años
Número de hijos: 4

MAMOGRAFÍA DIGITALIZADA BILATERAL CRÁNEO-CAUDAL Y MEDIO LATERAL OBLÍCUAS
No se observan alteraciones cutáneas. Impresiona pezón umbilicado bilateral.
Las mamas están compuestas por sectores dispersos de densidad fibroglandular (ACR tipo b).
En el CSE, plano medio de la mama izquierda, se visualiza una pequeña imagen nodular redondeada, isodensa, circunscrita, de 3 mm de diámetro, con caracteres de ganglio linfático intramamario.
No se observan calcificaciones sospechosas.
Se evidencian calcificaciones puntiformes aisladas en ambas mamas y dos calcificaciones anulares en la mama izquierda.
Imágenes nodulares con caracteres ganglionares, en ambas regiones pectoaxilares.
Sin cambios significativos con respecto a mamografía anterior.
CONCLUSIÓN:
- Imagen nodular con carácter de GLI en la mama izquierda.
- Calcificaciones con caracteres benignos en ambas mamas.
- BI-RADS ® 2 (según la ACR).
RECOMENDACIONES:
- Se sugiere control anual.